Edad: 46 años
Motivo del estudio: Control
Antecedentes familiares: No
Tratamiento hormonal: No
FUM: hace 1 año
Hijos: 1

MAMOGRAFÍA DIGITAL BILATERAL CRÁNEO-CAUDAL Y MEDIO LATERAL OBLÍCUAS
No se observan alteraciones cutáneas ni del pezón.
Las mamas se presentan heterogéneamente densas, que podría ocultar algunos nódulos pequeños (mamas tipo c).
En el CII, plano medio de la mama izquierda, se visualiza una imagen nodular ovalada, isodensa, circunscrita, de 6 mm de diámetro mayor, la cual, según la ectoscopía, correspondería a nevus cutáneo.
No se observan calcificaciones sospechosas.
Se evidencian calcificaciones puntiformes aisladas en ambas mamas.
En la región pectoaxilar izquierda, impresiona estroma mamario, compatible con mama supernumeraria Tipo IV (clasificación de Kajava).
Imágenes nodulares con caracteres ganglionares, en ambas regiones pectoaxilares.
Sin cambios significativos con respecto a mamografías anteriores.
CONCLUSIÓN:
- Mamas con áreas densas.
- Calcificaciones con caracteres benignos en ambas mamas.
- Imagen sugerente de mama axilar izquierda.
- Bi-rads 2 (según la ACR).
RECOMENDACIONES:
- Se sugiere correlación con ecografía mamaria debido al patrón mamográfico.